EDAD: 54 años
MOTIVO DEL ESTUDIO: Control
ANTECEDENTES FAMILIARES: No
TRATAMIENTO HORMONAL: No
FUM: el mes pasado
HIJOS: 4

MAMOGRAFÍA DIGITALIZADA BILATERAL CRÁNEO-CAUDAL Y MEDIO LATERAL OBLÍCUAS
No se observan alteraciones cutáneas ni del pezón.
Las mamas se presentan heterogéneamente densas que podría ocultar algunos nódulos pequeños (ACR tipo c).
En el CSE, plano posterior de ambas mamas, se visualizan al menos tres imágenes nodulares ovaladas, isodensas, circunscritas, dos del lado derecho, de 6 y 7 mm y uno del lado izquierdo, de 8 mm de diámetro mayor, con caracteres de ganglios linfáticos intramamarios.
No se visualizan calcificaciones sospechosas de malignidad.
Se evidencian calcificaciones vasculares incipientes y puntiformes aisladas en ambas mamas.
Imágenes nodulares con caracteres ganglionares en ambas regiones pectoaxilares.
Sin cambios significativos con respecto a mamografía anterior.
CONCLUSIÓN Y VALORACIÓN:
- Mamas con áreas densas.
- Imágenes nodulares con caracteres de GLI en ambas mamas.
- Calcificaciones con caracteres benignos en ambas mamas.
- BI-RADS ® 2 (según la ACR).
RECOMENDACIONES:
- Se sugiere correlación con ecografía mamaria debido al patrón mamográfico y control mamográfico anual.